Edad: 51 años
Motivo: Mamas con prótesis - Control
Historia familiar: Tía(s)
Terapia hormonal: No
FUM: el mes pasado
Número de hijos: 0

MAMOGRAFÍA DIGITALIZADA BILATERAL CRÁNEO-CAUDAL Y MEDIO LATERAL OBLÍCUAS Y TÉCNICA DE EKLUND EN INCIDENCIA CC
Mamas con prótesis de ubicación retroglandular.
Las mamas se presentan heterogéneamente densas que podría ocultar algunos nódulos pequeños (ACR tipo c).
En ambas mamas impresionan varias opacidades nodulares, más numerosas del lado izquierdo, ovaladas, isodensas, algunas circunscritas y otras de márgenes oscurecidos, las de mejor delimitación y mayor tamaño se ubican en el CSE, plano posterior de la mama izquierda, y miden entre 8 y 15 mm de diámetro mayor.
Los implantes se presentan íntegros, sin deformaciones ni desplazamientos.
Se evidencian calcificaciones puntiformes aisladas en ambas mamas.
No se observan calcificaciones sospechosas de malignidad.
Imágenes nodulares con caracteres ganglionares en ambas regiones pectoaxilares.
No se cuenta con estudios previos para informe comparativo.
CONCLUSIÓN Y VALORACIÓN:
-   Mamas con prótesis y áreas densas.
-   Opacidades nodulares de naturaleza a determinar en ambas mamas.
-   Calcificaciones con caracteres benignos en ambas mamas.
-   BI-RADS ® 0 (según la ACR).
RECOMENDACIONES:
- Se sugiere correlación con ecografía mamaria para posterior recategorización.